Edad: 47 años
Motivo: Control
Antecedentes familiares: No
Terapia hormonal: No
Última menstruación: este mes
Número de hijos: 2
MAMOGRAFÍA DIGITAL BILATERAL CRÁNEO-CAUDAL Y MEDIO LATERAL OBLÍCUAS
NO SE OBSERVAN ALTERACIONES CUTÁNEAS NI DEL MAMELÓN.
LAS MAMAS ESTÁN COMPUESTAS POR TEJIDO ADIPOSO CASI EN SU TOTALIDAD (MAMAS TIPO A).
EN EL CSE, PLANO POSTERIOR DE AMBAS MAMAS, SE VISUALIZAN AL MENOS TRES PEQUEÑAS IMÁGENES NODULARES OVALADAS, ISODENSAS, CIRCUNSCRIPTAS, UNA EN EL LADO DERECHO Y DOS EN EL IZQUIERDO, LAS CUALES MIDEN EN PROMEDIO 5 MM DE DIÁMETRO MAYOR CADA UNA, CON CARACTERES DE GANGLIOS LINFÁTICOS INTRAMAMARIOS.
NO SE OBSERVAN CALCIFICACIONES SOSPECHOSAS.
IMÁGENES NODULARES CON CARACTERES GAGNLIONARES, EN AMBAS REGIONES PECTOAXILARES.
CONCLUSIÓN:
- IMÁGENES NODULARES CON CARACTERES DE GLI EN AMBAS MAMAS.
- BI-RADS 2 (Según la ACR).
RECOMENDACIONES:
- SE SUGIERE CONTROL MAMOGRÁFICO ANUAL.